Edad: 48 años
Motivo del estudio: Control
Historia familiar: No
Tratamiento hormonal: ACO
Última menstruación: el mes pasado
Hijos: 2
MAMOGRAFÍA DIGITALIZADA BILATERAL CRÁNEO-CAUDAL Y MEDIO LATERAL OBLÍCUAS
No se observan alteraciones cutáneas ni del pezón.
Las mamas se presentan heterogéneamente densas que podría ocultar algunos nódulos pequeños (mamas tipo c).
No se observan calcificaciones sospechosas.
Se visualizan calcificaciones anulares aisladas en ambas mamas.
Imágenes nodulares con caracteres ganglionares en ambas regiones pectoaxilares, el del lado derecho parcialmente visualizado.
CONCLUSIÓN:
- Mamas con áreas densas.
- Calcificaciones con caracteres benignos en ambas mamas.
- Bi-rads 2 (según la ACR).
RECOMENDACIONES:
- Se sugiere correlación con ecografía mamaria debido al patrón mamográfico.